EDAD: 46 años
MOTIVO DEL ESTUDIO: Control
HISTORIA FAMILIAR: No
TERAPIA HORMONAL: No
ÚLTIMA MENSTRUACIÓN: este mes
HIJOS: 1
MAMOGRAFÍA DIGITALIZADA BILATERAL CRÁNEO-CAUDAL Y MEDIO LATERAL OBLÍCUAS
No se observan alteraciones cutáneas. Impresiona pezón umbilicado bilateral.
Las mamas se presentan heterogéneamente densas que podría ocultar algunos nódulos pequeños (ACR tipo c).
En ambas mamas se observan algunas áreas de asimetrías, de aspecto nodular, las cuales requerirán de evaluación complementaria.
Se evidencian calcificaciones puntiformes aisladas en ambas mamas.
No se visualizan calcificaciones sospechosas de malignidad.
Imágenes nodulares con caracteres ganglionares en ambas regiones pectoaxilares.
No se cuenta con estudios previos para informe comparativo.
CONCLUSIÓN Y VALORACIÓN:
- Mamas con áreas densas.
- Asimetrías nodulares bilaterales.
- Calcificaciones con caracteres benignos en ambas mamas.
- BI-RADS ® 0 (según la ACR).
RECOMENDACIONES:
- Se sugiere correlación con ecografía mamaria para posterior recategorización.